EDAD: 55 años
MOTIVO: Primer control mamográfico
HISTORIA FAMILIAR: No
TRATAMIENTO HORMONAL: T4
ÚLTIMA MENSTRUACIÓN: hace 12 años
HIJOS: 3
MAMOGRAFÍA DIGITALIZADA BILATERAL CRÁNEO-CAUDAL Y MEDIO LATERAL OBLÍCUAS
No se observan alteraciones cutáneas ni del pezón.
Las mamas se presentan heterogéneamente densas y con patrón micronodular (ACR tipo c).
Se evidencian calcificaciones vasculares incipientes y puntiformes aisladas en ambas mamas.
No se visualizan calcificaciones sospechosas de malignidad.
Imágenes nodulares con caracteres ganglionares, en ambas regiones pectoaxilares.
En ambas regiones pectoaxilares impresiona mama supernumeraria.
No se cuenta con estudios previos para informe comparativo.
IMPRESIÓN DIAGNÓSTICA Y VALORACIÓN:
- Mamas con áreas densas y patrón micronodular.
- Calcificaciones con caracteres benignos en ambas mamas.
- Imagen sugerente de mama axilar bilateral.
- BI-RADS ® 2 (según la ACR).
RECOMENDACIONES:
- Se sugiere correlación con ecografía mamaria debido al patrón mamográfico y control mamográfico anual.